EDAD: 37 años
INDICACIÓN: Prótesis mamaria desde el 2019
ANTECEDENTES FAMILIARES: No
TERAPIA HORMONAL: No
ÚLTIMA MENSTRUACIÓN: el mes pasado
HIJOS: 1
MAMOGRAFÍA DIGITALIZADA BILATERAL CRÁNEO-CAUDAL, MEDIO LATERAL OBLÍCUA Y TÉCNICA DE EKLUND EN INCIDENCIAS CC
Mamas con prótesis de ubicación retroglandular.
Las mamas se presentan heterogéneamente densas, que podría ocultar algunos nódulos pequeños (ACR tipo c).
Los implantes se presentan íntegros, sin deformaciones ni desplazamientos.
Se evidencian calcificaciones puntiformes aisladas en ambas mamas.
No se observan calcificaciones sospechosas de malignidad.
Imágenes nodulares con caracteres ganglionares, en ambas regiones pectoaxilares.
No se cuenta con mamografía previa para informe comparativo.
Ecografía mamaria realizada en la fecha de hoy informa, prótesis mamarias íntegras y ambas regiones axilares con formaciones ganglionares de aspecto inflamatorio.
IMPRESIÓN DIAGNÓSTICA Y VALORACIÓN:
- Mamas con prótesis de aspecto conservado, en correlación con hallazgo ecográfico.
- Mamas con áreas densas.
- Calcificaciones con caracteres benignos en ambas mamas.
- En confrontación mamográfica y ecográfica, corresponde a BI-RADS ® 2 (según la ACR).
RECOMENDACIONES:
- Sugerimos controles según criterio del médico tratante.